Edad: 50 años
Indicación: Control
Antecedentes familiares: No
Tratamiento hormonal: No
FUM: hace 8 años
Hijos: 2
MAMOGRAFÍA DIGITALIZADA BILATERAL CRÁNEO-CAUDAL Y MEDIO LATERAL OBLÍCUAS
No se observan alteraciones cutáneas ni del pezón.
Las mamas están compuestas por sectores dispersos de densidad fibroglandular (tipo b).
En el CSE, plano posterior de la mama izquierda, se visualiza una imagen nodular redondeada, isodensa, circunscrita, de 5 mm de diámetro, con caracteres de ganglio linfático intramamario.
No se observan calcificaciones sospechosas.
Se evidencian calcificaciones vasculares incipientes y puntiformes aisladas en ambas mamas y una anular en la mama derecha.
En ambas regiones pectoaxilar impresiona estroma mamario, compatible con mama supernumeraria Tipo IV (clasificación de Kajava).
Imágenes nodulares con caracteres ganglionares en ambas regiones pectoaxilares.
Sin cambios significativos con respecto a mamografía anterior.
CONCLUSIÓN:
- Imagen nodular con carácter de GLI en la mama izquierda.
- Calcificaciones con caracteres benignos en ambas mamas.
- Imagen sugerente de mama axilar bilateral.
- Bi-rads 2 (según la ACR).
RECOMENDACIONES:
- Se sugiere control mamográfico anual.